Edad: 56 años
Motivo del estudio: Control
Antecedentes familiares: Prima(s)
Tratamiento hormonal: No
FUM: hace 11 años
Número de hijos: 2

MAMOGRAFÍA DIGITALIZADA BILATERAL CRÁNEO-CAUDAL Y MEDIO LATERAL OBLÍCUAS
No se observan alteraciones cutáneas ni del pezón.
Las mamas están compuestas por sectores dispersos de densidad fibroglandular (ACR tipo b).
En ambas mamas se visualizan algunas imágenes nodulares ovaladas, isodensas, circunscritas, que miden entre 4 y 6 mm de diámetro mayor.
No se observan calcificaciones sospechosas.
Se evidencian calcificaciones puntiformes aisladas en ambas mamas.
Imágenes nodulares visualizados parcialmente, con caracteres ganglionares, en ambas regiones pectoaxilares.
CONCLUSIÓN:
- Imágenes nodulares de naturaleza a determinar en ambas mamas.
- Calcificaciones con caracteres benignos en ambas mamas.
- BI-RADS ® 0 (según la ACR).
RECOMENDACIONES:
- Se sugiere ecografía mamaria para posterior recategorización.